Edad: 53 años
Motivo: Control
Antecedentes familiares: No
Tratamiento hormonal: No
FUM: hace 7 años
Hijos: 2
MAMOGRAFÍA DIGITAL BILATERAL CRÁNEO-CAUDAL Y MEDIO LATERAL OBLÍCUAS
NO SE OBSERVAN ALTERACIONES CUTÁNEAS NI DEL MAMELÓN.
LAS MAMAS ESTÁN COMPUESTAS POR SECTORES DISPERSOS DE DENSIDAD FIBROGLANDULAR (MAMAS TIPO B).
NO SE OBSERVAN CALCIFICACIONES SOSPECHOSAS.
SE VISUALIZAN CALCIFICACIONES PUNTIFORMES AISLADAS EN AMBAS MAMAS.
IMÁGENES NODULAR VISUALIZADA PARCIALMENTE, CON CARÁCTER GANGLIONAR, EN LA REGIÓN PECTOAXILAR IZQUIERDA.
SIN CAMBIOS SIGNIFICATIVOS CON RESPECTO A MAMOGRAFÍA ANTERIOR REALIZADA EN FECHA 01-12-20 EN ESTE MISMO SERVICIO.
CONCLUSIÓN:
- CALCIFICACIONES CON CARACTERES BENIGNOS EN AMBAS MAMAS.
- BI-RADS 2 (Según la ACR).
RECOMENDACIONES:
- SE SUGIERE CORRELACIÓN CON ECOGRAFÍA MAMARIA Y CONTROL MAMOGRÁFICO ANUAL.